Edad: 63 años
Motivo: Control
Historia familiar: No
Terapia hormonal: No
Última menstruación: hace 16 años
Hijos: 3

MAMOGRAFÍA DIGITALIZADA BILATERAL CRÁNEO-CAUDAL Y MEDIO LATERAL OBLÍCUAS
NO SE OBSERVAN ALTERACIONES CUTÁNEAS NI DEL PEZÓN.
LAS MAMAS ESTÁN COMPUESTAS POR SECTORES DISPERSOS DE DENSIDAD FIBROGLANDULAR (MAMAS TIPO B).
NO SE OBSERVAN CALCIFICACIONES SOSPECHOSAS.
SE VISUALIZAN CALCIFICACIONES PUNTIFORMES AISLADAS EN AMBAS MAMAS.
IMAGEN NODULAR CON CARÁCTER GANGLIONAR, EN LA REGIÓN PECTOAXILAR IZQUIERDA.
CONCLUSIÓN:
- CALCIFICACIONES CON CARACTERES BENIGNOS EN AMBAS MAMAS.
- BI-RADS 2 (Según la ACR).
RECOMENDACIONES:
- SE SUGIERE CORRELACIÓN CON ECOGRAFÍA MAMARIA Y CONTROL MAMOGRÁFICO ANUAL.